EDAD: 37 años
MOTIVO: Control
HISTORIA FAMILIAR: Tía(s)
TRATAMIENTO HORMONAL: No
FUM: este mes
HIJOS: 0
MAMOGRAFÍA DIGITAL BILATERAL CRÁNEO-CAUDAL Y MEDIO LATERAL OBLÍCUAS
NO SE OBSERVAN ALTERACIONES CUTÁNEAS NI DEL MAMELÓN.
LAS MAMAS SE PRESENTAN HETEROGÉNEAMENTE DENSAS QUE PODRÍAN OCULTAR ALGUNOS NÓDULOS PEQUEÑOS (MAMAS TIPO C).
EN EL CSE, PLANO MEDIO DE LA MAMA DERECHA, SE VISUALIZA UNA IMAGEN NODULAR REDONDEADA, ISODENSA, CIRCUSNCRITA, DE 9 MM DE DIÁMETRO, LA CUAL REQUERIRÁ DE EVALUACIÓN ECOGRÁFICA.
EN EL CSI, PLANO MEDIO DE LA MAMA IZQUIERDA, SE OBSERVA UN ÁREA DE ASIMETRÍA FOCAL, DE ASPECTO NODULAR, DE 6 MM, SUGERENTE DE ESTUDIO COMPLEMENTARIO.
NO SE OBSERVAN CALCIFICACIONES SOSPECHOSAS.
LAS REGIONES PECTOAXILARES ABARCADAS SE PRESENTAN LIBRES.
CONCLUSIÓN:
- MAMAS CON ÁREAS DENSAS.
- IMAGEN NODULAR DE NATURALEZA A DETERMINAR EN MAMA DERECHA.
- ÁREA DE DENSIDAD FOCAL ASIMÉTRICA DE ASPECTO NODULAR EN MAMA IZQUIERDA.
- BI-RADS 0 (Según la ACR). Requerirá de estudio complementario.
RECOMENDACIONES:
- SE SUGIERE ECOGRAFÍA MAMARIA PARA POSTERIOR RECATEGORIZACIÓN.